Edad: 49 años
Motivo: Control
Antecedentes familiares: No
Terapia hormonal: No
Última menstruación: hace 10 años
Número de hijos: 3
MAMOGRAFÍA DIGITAL BILATERAL CRÁNEO-CAUDAL Y MEDIO LATERAL OBLÍCUAS
NO SE OBSERVAN ALTERACIONES CUTÁNEAS NI DEL MAMELÓN.
LAS MAMAS ESTÁN COMPUESTAS POR SECTORES DISPERSOS DE DENSIDAD FIBROGLANDULAR (MAMAS TIPO B).
NO SE OBSERVAN CALCIFICACIONES SOSPECHOSAS.
IMÁGENES NODULARES CON CARACTERES GANGLIONARES, EN AMBAS REGIONES PECTOAXILARES.
CONCLUSIÓN:
- MAMOGRAFÍA DENTRO DE LOS PARÁMETROS NORMALES PARA LA EDAD DE LA PACIENTE.
- BI-RADS 1 (Según la ACR).
RECOMENDACIONES:
- SE SUGIERE CORRELACIÓN CON ECOGRAFÍA MAMARIA Y CONTROL MAMOGRÁFICO ANUAL.